Edad: 27 años
Motivo del estudio: Control
Antecedentes familiares: No
Tratamiento hormonal: Si
Última menstruación: hace 7 años
Número de hijos: 2

MAMOGRAFÍA DIGITALIZADA BILATERAL CRÁNEO-CAUDAL Y MEDIO LATERAL OBLÍCUAS
No se observan alteraciones cutáneas ni del pezón.
Las mamas se presentan heterogéneamente densas que podría ocultar algunos nódulos pequeños (ACR tipo c).
No se visualizan calcificaciones sospechosas de malignidad.
Imágenes nodulares con caracteres ganglionares en ambas regiones pectoaxilares.
Sin cambios significativos con respecto a mamografías anteriores.
IMPRESIÓN DIAGNÓSTICA Y VALORACIÓN:
- Mamas con áreas densas.
- BI-RADS ® 1 (según la ACR).
RECOMENDACIONES:
- Se sugiere correlación con ecografía mamaria debido al patrón mamográfico y controles según criterio del médico tratante.